Edad: 39 años
Indicación: Control
Antecedentes familiares: Tía(s)
Tratamiento hormonal: No
FUM: el mes pasado
Número de hijos: 0
MAMOGRAFÍA DIGITAL BILATERAL CRÁNEO-CAUDAL Y MEDIO LATERAL OBLÍCUAS
NO SE OBSERVAN ALTERACIONES CUTÁNEAS NI DEL MAMELÓN.
LAS MAMAS SON MUY DENSAS, LO QUE DISMINUYE LA SENSIBILIDAD MAMOGRÁFICA (TIPO D).
EN AMBAS MAMAS IMPRESIONAN ALGUNAS OPACIDADES NODULARES OVALADAS, ISODENSAS Y DE MÁRGENES OSCURECIDOS, LAS CUALES REQUERIRÁN DE EVALUACIÓN ECOGRÁFICA.
NO SE OBSERVAN CALCIFICACIONES SOSPECHOSAS.
IMÁGENES NODULARES CON CARACTERES GANGLIONARES EN AMBAS REGIONES PECTOAXILARES.
CONCLUSIÓN:
- MAMAS DENSAS.
- OPACIDADES NODULARES DE NATURALEZA A DETERMINAR EN AMBAS MAMAS.
- BI-RADS 0 (Según la ACR). Requerirá de estudio complementario.
RECOMENDACIONES:
- SE SUGIERE ECOGRAFÍA MAMARIA PARA POSTERIOR RECATEGORIZACIÓN Y CONTROLES SEGÚN CRITERIO DEL MÉDICO TRATANTE.